Edad: 37 años
Indicación: Primer control mamográfico
Historia familiar: No
Terapia hormonal: No
Última menstruación: hace 1 año
Número de hijos: 4

MAMOGRAFÍA DIGITALIZADA BILATERAL CRÁNEO-CAUDAL Y MEDIO LATERAL OBLÍCUAS
No se observan alteraciones cutáneas ni del pezón.
Las mamas están compuestas por sectores dispersos de densidad fibroglandular (ACR tipo b).
No se evidencian calcificaciones sospechosas de malignidad.
Imagen nodular visualizado parcialmente, con carácter ganglionar, en la región pectoaxilar izquierda.
Regiones pectoaxilares ligeramente prominentes, con caracteres de mama supernumerarias.
No se cuenta con estudios previos para informe comparativo.
IMPRESIÓN DIAGNÓSTICA Y VALORACIÓN:
- Imagen sugerente de mama axilar bilateral.
- BI-RADS ® 1 (según la ACR).
RECOMENDACIONES:
- Se sugiere controles según criterio del médico tratante.